EDAD: 87 años
MOTIVO DEL ESTUDIO: Primer control mamográfico
ANTECEDENTES FAMILIARES: Hija
TERAPIA HORMONAL: No
FUM: hace 30 años
HIJOS: 8

MAMOGRAFÍA DIGITAL BILATERAL CRÁNEO-CAUDAL Y MEDIO LATERAL OBLÍCUAS
LAS MAMAS ESTÁN COMPUESTAS POR TEJIDO ADIPOSO CASI EN SU TOTALIDAD (MAMAS TIPO A).
EN LA UNIÓN DE CUADRANTES INTERNOS, PLANO MEDIO DE LA MAMA IZQUIERDA, SE VISUALIZA UNA IMAGEN NODULAR OVALADA, HIPERDENSA Y DE MÁRGENES MAL DEFINIDOS, DE 11 MM DE DIÁMETRO MAYOR. ADYACENTE A LA MISMA, EN EL CSE, SE OBSERVA UN ÁREA DE ASIMETRÍA FOCAL, LA CUAL REQUERIRÁ DE EVALUACIÓN COMPLEMENTARIA.
SE EVIDENCIAN CALCIFICACIONES VASCULARES EN AMBAS MAMAS.
LAS REGIONES PECTOAXILARES ABARCADAS SE PRESENTAN LIBRES.
CONCLUSIÓN:
- IMAGEN NODULAR DE NATURALEZA A DETERMINAR EN MAMA IZQUIERDA.
- ÁREA DE ASIMETRÍA FOCAL EN MAMA IZQUIERDA.
- BI-RADS 4 (Según la ACR).
RECOMENDACIONES:
- SE SUGIERE ECOGRAFÍA MAMARIA Y CARACTERIZACIÓN HISTOLÓGICA.